Edad: 63 años
Indicación: Control
Antecedentes familiares: No
Terapia hormonal: No
Última menstruación: hace 13 años
Número de hijos: 7

MAMOGRAFÍA DIGITALIZADA BILATERAL CRÁNEO-CAUDAL Y MEDIO LATERAL OBLÍCUAS
No se observan alteraciones cutáneas ni del pezón.
Las mamas están compuestas por tejido adiposo casi en su totalidad (ACR tipo a).
No se logra apreciar nódulos, asimetrías ni distorsión de la arquitectura parenquimatosa.
No se visualizan calcificaciones sospechosas de malignidad.
Se evidencian calcificaciones vasculares incipientes en ambas mamas.
Imagen nodular visualizado parcialmente, con carácter ganglionar, en la región pectoaxilar derecha.
No se cuenta con estudios previos para informe comparativo.
CONCLUSIÓN Y VALORACIÓN:
- Calcificaciones con caracteres benignos en ambas mamas.
- BI-RADS ® 2 (según la ACR).
RECOMENDACIONES:
- Se sugiere control mamográfico anual.